Edad: 70 años
Motivo: Control
Historia familiar: No
Tratamiento hormonal: T4
Última menstruación: hace 20 años
Número de hijos: 5

MAMOGRAFÍA DIGITAL BILATERAL CRÁNEO-CAUDAL Y MEDIO LATERAL OBLÍCUAS
NO SE OBSERVAN ALTERACIONES CUTÁNEAS NI DEL MAMELÓN.
LAS MAMAS ESTÁN COMPUESTAS POR TEJIDO ADIPOSO CASI EN SU TOTALIDAD (MAMAS TIPO A).
EN AMBAS REGIONES RETROAREOLARES SE VISUALIZAN IMÁGENES DENSAS, DE FORMA TUBULAR, LAS CUALES CONVERGEN HACIA EL PEZÓN, CON CARACTERES DE ECTASIAS DUCTALES.
NO SE OBSERVAN CALCIFICACIONES SOSPECHOSAS.
SE EVIDENCIAN CALCIFICACIONES VASCULARES INCIPIENTES Y PUNTIFORMES AISLADAS EN AMBAS MAMAS.
IMÁGENES NODULARES CON CARACTERES GANGLIONARES EN AMBAS REGIONES PECTOAXILARES.
CONCLUSIÓN:
- IMÁGENES COMPATIBLES CON DILATACIONES DUCTALES EN AMBAS REGIONES RETROAREOLARES.
- CALCIFICACIONES CON CARACTERES BENIGNOS EN AMBAS MAMAS.
- BI-RADS 2 (Según la ACR).
RECOMENDACIONES:
- SE SUGIERE CORRELACIÓN CON ECOGRAFÍA MAMARIA Y CONTROL MAMOGRÁFICO ANUAL.